Edad: 35 años
Indicación: Hipertrofia mamaria bilateral
Historia familiar: No
Tratamiento hormonal: No
Última menstruación: hace 2 años
Número de hijos: 2
MAMOGRAFÍA DIGITALIZADA BILATERAL CRÁNEO-CAUDAL Y MEDIO LATERAL OBLÍCUAS
No se observan alteraciones cutáneas ni del pezón.
Las mamas se presentan heterogéneamente densas y con patrón micronodular (tipo c).
No se observan calcificaciones sospechosas.
Se visualizan calcificaciones puntiformes aisladas en ambas mamas.
Imágenes nodulares con caracteres ganglionares en ambas regiones pectoaxilares.
CONCLUSIÓN:
- Mamas con áreas densas y con patrón micronodular.
- Calcificaciones con caracteres benignos en ambas mamas.
- Bi-rads 2 (según la ACR).
RECOMENDACIONES:
- Se sugiere correlación con ecografía mamaria debido al patrón mamográfico y controles según criterio del médico tratante.